Edad: 56 años
Motivo: Control
Historia familiar: No
Terapia hormonal: No
FUM: hace 4 años
Número de hijos: 2
MAMOGRAFÍA DIGITALIZADA BILATERAL CRÁNEO-CAUDAL Y MEDIO LATERAL OBLÍCUAS
No se observan alteraciones cutáneas ni del pezón.
Las mamas están compuestas por sectores dispersos de densidad fibroglandular (ACR tipo b).
En la incidencia MLO, región superior, plano posterior de la mama derecha, se visualiza una pequeña imagen nodular, redondeada, isodensa, circunscrita, de 4 mm de diámetro, con caracteres de ganglio linfático intramamario.
No se visualizan calcificaciones sospechosas de malignidad.
Imágenes nodulares con caracteres ganglionares en ambas regiones pectoaxilares.
No se cuenta con estudios anteriores para informe comparativo.
CONCLUSIÓN Y VALORACIÓN:
- Imagen nodular con carácter de GLI en la mama derecha.
- BI-RADS ® 2 (según la ACR).
RECOMENDACIONES:
- Se sugiere control mamográfico anual.